Edad: 40 años
Indicación: Control
Antecedentes familiares: No
Terapia hormonal: Antic
FUM: hace 2 años
Número de hijos: 2
MAMOGRAFÍA DIGITAL BILATERAL CRÁNEO-CAUDAL Y MEDIO LATERAL OBLÍCUAS
NO SE OBSERVAN ALTERACIONES CUTÁNEAS NI DEL MAMELÓN.
LAS MAMAS SON MUY DENSAS, LO QUE DISMINUYE LA SENSIBILIDAD MAMOGRÁFICA (TIPO D).
NO SE OBSERVAN CALCIFICACIONES SOSPECHOSAS.
SE VISUALIZAN CALCIFICACIONES PUNTIFORMES AISLADAS EN AMBAS MAMAS.
IMÁGENES NODULARES CON CARACTERES GANGLIONARES DE ASPECTO HABITUAL, EN AMBAS REGIONES PECTOAXILARES.
CONCLUSIÓN:
- MAMAS DENSAS.
- CALCIFICACIONES CON CARACTERES BENIGNOS EN AMBAS MAMAS.
- BI-RADS 2 (Según la ACR).
RECOMENDACIONES:
- SE SUGIERE ECOGRAFÍA MAMARIA DEBIDO AL PATRÓN MAMOGRÁFICO.